Edad: 55 años
Indicación: Control
Antecedentes familiares: Tía(s)
Tratamiento hormonal: No
FUM: hace 5 años
Número de hijos: 2
MAMOGRAFÍA DIGITALIZADA BILATERAL CRÁNEO-CAUDAL Y MEDIO LATERAL OBLÍCUAS
No se observan alteraciones cutáneas ni del pezón.
Las mamas están compuestas por sectores dispersos de densidad fibroglandular (mamas tipo b).
En la unión de cuadrantes superiores, plano medio de la mama izquierda, se visualiza una pequeña imagen nodular redondeada, isodensa, circunscrita, de 5 mm de diámetro.
No se observan calcificaciones sospechosas.
Se evidencian calcificaciones puntiformes aisladas en ambas mamas.
Las regiones pectoaxilares abarcadas se presentan libres.
Ambas regiones pectoaxilares ligeramente prominentes, sugerente de mama axilar.
CONCLUSIÓN:
- Imagen nodular de naturaleza a determinar en la mama izquierda.
- Calcificaciones con caracteres benignos en ambas mamas.
- Bi-rads 0 (según la ACR). Requerirá de estudio complementario.
RECOMENDACIONES:
- Se sugiere ecografía mamaria para posterior recategorización.